Edad: 45 años
Motivo del estudio: Primer control mamográfico
Antecedentes familiares: No
Terapia hormonal: No
Última menstruación: este mes
Hijos: 2
MAMOGRAFÍA DIGITALIZADA BILATERAL CRÁNEO-CAUDAL Y MEDIO LATERAL OBLÍCUAS
NO SE OBSERVAN ALTERACIONES CUTÁNEAS NI DEL PEZÓN.
LAS MAMAS ESTÁN COMPUESTAS POR SECTORES DISPERSOS DE DENSIDAD FIBROGLANDULAR (MAMAS TIPO B).
EN EL CSE, PLANO POSTERIOR DE AMBAS MAMAS, SE VISUALIZAN DOS PEQUEÑAS IMÁGENES NODULARES OVALADAS, ISODENSAS, CIRCUNSCRITAS, DE 5 MM DE DIÁMETRO MAYOR CADA UNA, CON CARACTERES DE GANGLIOS LINFÁTICOS INTRAMAMARIOS.
NO SE OBSERVAN CALCIFICACIONES SOSPECHOSAS.
LAS REGIONES PECTOAXILARES ABARCADAS SE PRESENTAN LIBRES.
CONCLUSIÓN:
- IMÁGENES NODULARES CON CARACTERES DE GLI EN AMBAS MAMAS.
- BI-RADS 2 (Según la ACR).
RECOMENDACIONES:
- SE SUGIERE CORRELACIÓN CON ECOGRAFÍA MAMARIA Y CONTROL MAMOGRÁFICO ANUAL.